Edad: 43 años
Indicación: Control
Antecedentes familiares: Madre
Terapia hormonal: No
Última menstruación: este mes
Hijos: 2
MAMOGRAFÍA DIGITAL BILATERAL CRÁNEO-CAUDAL Y MEDIO LATERAL OBLÍCUAS
NO SE OBSERVAN ALTERACIONES CUTÁNEAS NI DEL MAMELÓN.-
LAS MAMAS SE PRESENTAN HETEROGÉNEAMENTE DENSAS QUE PODRÍA OCULTAR ALGUNOS NÓDULOS PEQUEÑOS (MAMAS TIPO C).-
EN EL PLANO POSTERIOR DE LA MAMA DERECHA, SE VISUALIZAN DOS IMÁGENES NODULARES OVALADAS, ISODENSAS CIRCUNSCRITAS, UNA EN LA REGIÓN RETROAREOLAR, DE 7 MM Y LA OTRA EN LA INCIDENCIA MLO, REGIÓN SUPERIOR, DE 6 MM DE DIÁMETRO MAYOR, ESTA ÚLTIMA CON CARACTERES DE GANGLIO LINFÁTICO INTRAMAMARIO.-
NO SE OBSERVAN  CALCIFICACIONES SOSPECHOSAS.-
IMÁGENES NODULARES CON CARACTERES GANGLIONARES DE ASPECTO HABITUAL EN LA REGIÓN PECTOAXILAR IZQUIERDA.-
CONCLUSIÓN:
- MAMAS CON ÁREAS DENSAS.-
- IMAGEN NODULAR DE NATURALEZA A DETERMINAR EN MAMA DERECHA.-
- IMAGEN NODULAR CON CARÁCTER DE GLI EN MAMA DERECHA.-
- BI-RADS O (Según la ACR). Requerirá de estudio complementario.-
RECOMENDACIONES:
- SE SUGIERE ECOGRAFÍA MAMARIA PARA POSTERIOR RECATEGORIZACIÓN.-